EDAD: 42 años
INDICACIÓN: Control
ANTECEDENTES FAMILIARES: No
TERAPIA HORMONAL: T4
FUM: el mes pasado
NÚMERO DE HIJOS: 2
MAMOGRAFÍA DIGITALIZADA BILATERAL CRÁNEO-CAUDAL Y MEDIO LATERAL OBLÍCUAS
NO SE OBSERVAN ALTERACIONES CUTÁNEAS NI DEL PEZÓN.
LAS MAMAS ESTÁN COMPUESTAS POR TEJIDO ADIPOSO CASI EN SU TOTALIDAD (MAMAS TIPO A).
NO SE OBSERVAN CALCIFICACIONES SOSPECHOSAS.
SE EVIDENCIAN CALCIFICACIONES AISLADAS CON CARACTERES DE BENIGNIDAD EN LA MAMA IZQUIERDA.
IMÁGENES NODULARES CON CARACTERES GANGLIONARES EN AMBAS REGIONES PECTOAXILARES, ALGUNOS PARCIALMENTE VISUALIZADOS.
SIN CAMBIOS SIGNIFICATIVOS CON RESPECTO A MAMOGRAFÍA ANTERIOR.
CONCLUSIÓN:
- CALCIFICACIONES CON CARACTERES BENIGNOS EN LA MAMA IZQUIERDA.
- BI-RADS 2 (Según la ACR).
RECOMENDACIONES:
- SE SUGIERE CONTROL MAMOGRÁFICO ANUAL.